EDAD: 46 años
MOTIVO DEL ESTUDIO: Primer control mamográfico
ANTECEDENTES FAMILIARES: No
TERAPIA HORMONAL: No
ÚLTIMA MENSTRUACIÓN: hace más de 1 año
HIJOS: 3

MAMOGRAFÍA DIGITAL BILATERAL CRÁNEO-CAUDAL Y MEDIO LATERAL OBLÍCUAS
NO SE OBSERVAN ALTERACIONES CUTÁNEAS.
LAS MAMAS ESTÁN COMPUESTAS POR SECTORES DISPERSOS DE DENSIDAD FIBROGLANDULAR (MAMAS TIPO B).
NO SE OBSERVAN CALCIFICACIONES SOSPECHOSAS.
SE VISUALIZAN CALCIFICACIONES PUNTIFORMES AISLADAS EN AMBAS MAMAS.
LAS REGIONES PECTOAXILARES ABARCADAS SE PRESENTAN LIBRES.
CONCLUSIÓN:
- CALCIFICACIONES CON CARACTERES BENIGNOS EN AMBAS MAMAS.
- BI-RADS 2 (Según la ACR).
RECOMENDACIONES:
- SE SUGIERE CORRELACIÓN CON ECOGRAFÍA MAMARIA Y CONTROLES HABITUALES.